Edad: 48 años
Motivo: Control
Historia familiar: Tía(s)
Tratamiento hormonal: Si
Última menstruación: el mes pasado
Hijos: 0

MAMOGRAFÍA DIGITALIZADA BILATERAL CRÁNEO-CAUDAL Y MEDIO LATERAL OBLÍCUAS
No se observan alteraciones cutáneas ni del pezón.
Las mamas son muy densas, lo que disminuye la sensibilidad mamográfica (ACR tipo d).
En ambas mamas impresionan múltiples opacidades nodulares ovaladas, isodensas y de márgenes oscurecidos, que miden entre 3 y 10 mm de diámetro mayor.
Se evidencian calcificaciones redondeadas y puntiformes difusas en ambas mamas.
Imagen nodular con carácter ganglionar en la región pectoaxilar izquierda.
No se cuenta con estudios previos para informe comparativo.
CONCLUSIÓN Y VALORACIÓN:
- Mamas densas.
- Opacidades nodulares de naturaleza a determinar en ambas mamas.
- Calcificaciones difusas en ambas mamas.
- BI-RADS ® 0 (según la ACR). Requerirá de estudio complementario.
RECOMENDACIONES:
- Se sugiere ecografía mamaria para posterior recategorización.